EDAD: 56 años
MOTIVO DEL ESTUDIO: Control
HISTORIA FAMILIAR: No
TERAPIA HORMONAL: No
FUM: hace 2 años
NÚMERO DE HIJOS: 2

MAMOGRAFÍA DIGITAL BILATERAL CRÁNEO-CAUDAL Y MEDIO LATERAL OBLÍCUAS
NO SE OBSERVAN ALTERACIONES CUTÁNEAS NI DEL MAMELÓN.
LAS MAMAS SE PRESENTAN HETEROGÉNEAMENTE DENSAS QUE PODRÍA OCULTAR ALGUNOS NÓDULOS PEQUEÑOS, OBSERVÁNDOSE MAYOR CONFLUENCIA ESTROMAL EN AMBAS REGIONES RETROAREOLARES (MAMAS TIPO C).
NO SE OBSERVAN CALCIFICACIONES SOSPECHOSAS.
SE VISUALIZAN CALCIFICACIONES PUNTIFORMES AISLADAS EN AMBAS MAMAS Y UNA REDONDEADA EN LA MAMA IZQUIERDA.
IMÁGENES NODULARES CON CARACTERES GANGLIONARES, EN AMBAS REGIONES PECTOAXILARES.
SIN CAMBIOS SIGNIFICATIVOS CON RESPECTO A MAMOGRAFÍAS ANTERIORES REALIZADAS EN EL 2018 Y 2020 EN ESTE MISMO SERVICIO.
CONCLUSIÓN:
- MAMAS CON ÁREAS DENSAS.
- CALCIFICACIONES CON CARACTERES BENIGNOS EN AMBAS MAMAS.
ECOGRAFÍA MAMARIA DE FECHA 04-12-18 INFORMA QUISTE SIMPLE EN MAMA IZQUIERDA.
- BI-RADS 2 (Según la ACR).
RECOMENDACIONES:
- SE SUGIERE CORRELACIÓN CON ECOGRAFÍA MAMARIA ACTUALIZADA Y CONTROL MAMOGRÁFICO ANUAL.